Edad: 57 años
Motivo del estudio: Mamas con prótesis - Control
Historia familiar: No
Tratamiento hormonal: No
FUM: hace 2 años
Hijos: 3

MAMOGRAFÍA DIGITAL BILATERAL CRÁNEO-CAUDAL Y MEDIO LATERAL OBLÍCUAS Y TÉCNICA DE EKLUND
Mamas con prótesis de ubicación retropectoral.
Las mamas se presentan heterogéneamente densas que podría ocultar algunos nódulos pequeños (mamas tipo c).
Los implantes se presentan íntegros, sin deformaciones ni desplazamientos.
No se observan calcificaciones sospechosas.
Se visualizan calcificaciones puntiformes aisladas en ambas mamas.
Imágenes nodulares con caracteres ganglionares en ambas regiones pectoaxilares.
CONCLUSIÓN:
-   MAMAS CON PROTESIS.
-   MAMAS CON ÁREAS DENSAS.
-   CALCIFICACIONES CON CARACTERES BENIGNOS EN AMBAS MAMAS.
-  BI-RADS 2 (Según la ACR).
RECOMENDACIONES:
- SE SUGIERE CORRELACIÓN CON ECOGRAFÍA MAMARIA Y CONTROL MAMOGRÁFICO ANUAL.